Edad: 51 años
Motivo: Paciente refiere cirugía de nódulo en mama derecha.
Historia familiar: No
Tratamiento hormonal: No
FUM: hace más de 1 año
Hijos: 1
MAMOGRAFÍA DIGITAL BILATERAL CRÁNEO-CAUDAL Y MEDIO LATERAL OBLÍCUAS
Las mamas están compuestas por sectores dispersos de densidad fibroglandular (mamas tipo b).
En el CSE, plano posterior de la mama derecha, impresiona un área de distorsión parenquimatosa, a correlacionar con antecedente quirúrgico de la paciente.
No se observan calcificaciones sospechosas.
Pequeña imagen nodular con carácter ganglionar, en la región pectoaxilar derecha.
Sin cambios significativos con respecto a mamografía anterior.
Ecografía mamaria previa informa mamas ecográficamente normales.
CONCLUSIÓN:
- Área de distorsión parenquimatosa en mama derecha, en probable relación a cambios posquirúrgicos.
- Calcificaciones con caracteres benignos en ambas mamas.
- Bi-rads 2 (según la ACR).
RECOMENDACIONES:
- Se sugiere control anual.